Edad: 66 años
Motivo del estudio: Control
Antecedentes familiares: Prima(s)
Tratamiento hormonal: No
Última menstruación: hace 16 años
Hijos: 1
MAMOGRAFÍA DIGITAL BILATERAL CRÁNEO-CAUDAL Y MEDIO LATERAL OBLÍCUAS
NO SE OBSERVAN ALTERACIONES CUTÁNEAS NI DEL MAMELÓN.
LAS MAMAS SE PRESENTAN HETEROGÉNEAMENTE DENSAS QUE PODRÍA OCULTAR ALGUNOS NÓDULOS PEQUEÑOS (MAMAS TIPO C).
SE OBSERVAN CALCIFICACIONES VASCULARES INCIPIENTES Y REDONDEADAS DIFUSAS EN AMBAS MAMAS.
LAS REGIONES PECTOAXILARES ABARCADAS SE PRESENTAN LIBRES.
CONCLUSIÓN:
- MAMAS CON ÁREAS DENSAS.
- CALCIFICACIONES EN AMBAS MAMAS.
- BI-RADS 2 (Según la ACR).
RECOMENDACIONES:
- SE SUGIERE CORRELACIÓN CON ECOGRAFÍA MAMARIA DEBIDO AL PATRÓN MAMOGRÁFICO.